EDAD: 42 años
MOTIVO: Control
ANTECEDENTES FAMILIARES: Prima(s)
TRATAMIENTO HORMONAL: No
FUM: el mes pasado
NÚMERO DE HIJOS: 2

MAMOGRAFÍA DIGITAL BILATERAL CRÁNEO-CAUDAL Y MEDIO LATERAL OBLÍCUAS
NO SE OBSERVAN ALTERACIONES CUTÁNEAS NI DEL MAMELÓN.
LAS MAMAS SE PRESENTAN HETEROGÉNEAMENTE DENSAS QUE PODRÍA OCULTAR ALGUNOS NÓDULOS PEQUEÑOS (MAMAS TIPO C).
NO SE OBSERVAN CALCIFICACIONES SOSPECHOSAS.
SE VISUALIZAN CALCIFICACIONES PUNTIFORMES AISLADAS EN AMBAS MAMAS.
IMAGEN NODULAR CON CARÁCTER GANGLIONAR EN LA REGIÓN PECTOAXILAR IZQUIERDA.
SIN CAMBIOS SIGNIFICATIVOS CON RESPECTO A MAMOGRAFÍA ANTERIOR REALIZADA EN FECHA 11-01-21 EN ESTE MISMO SERVICIO.
CONCLUSIÓN:
- MAMAS CON ÁREAS DENSAS.
- CALCIFICACIONES CON CARACTERES BENIGNOS EN AMBAS MAMAS.
- BI-RADS 2 (Según la ACR).
RECOMENDACIONES:
- SE SUGIERE CORRELACIÓN CON ECOGRAFÍA MAMARIA DEBIDO AL PATRÓN MAMOGRÁFICO Y CONTROL MAMOGRÁFICO ANUAL.